Edad: 50 años
Motivo del estudio: Mamas con prótesis
Antecedentes familiares: No
Tratamiento hormonal: No
Última menstruación: hace 6 meses
Hijos: 2
MAMOGRAFÍA DIGITALIZADA BILATERAL CRÁNEO-CAUDAL Y MEDIO LATERAL OBLÍCUAS Y TÉCNICA DE EKLUND E INCIDENCIA CC
Mamas con prótesis de ubicación retroglandular.
Las mamas se presentan heterogéneamente densas que podría ocultar algunos nódulos pequeños (ACR tipo c).
Los implantes se presentan íntegros, sin deformaciones ni desplazamientos.
Se evidencian calcificaciones anulares y puntiformes aisladas en ambas mamas.
No se observan calcificaciones sospechosas de malignidad.
Imágenes nodulares con caracteres ganglionares en ambas regiones pectoaxilares.
Sin cambios significativos con respecto a mamografía anterior.
CONCLUSIÓN Y VALORACIÓN:
-   Mamas con prótesis.
-   Mamas con áreas densas.
-   Calcificaciones con caracteres benignos en ambas mamas.
-   BI-RADS ® 2 (según la ACR).
RECOMENDACIONES:
- Se sugiere correlación con ecografía mamaria y control mamográfico anual.